EDAD: 54 años
MOTIVO: Control
HISTORIA FAMILIAR: No
TRATAMIENTO HORMONAL: No
ÚLTIMA MENSTRUACIÓN: hace 3 años
HIJOS: 3
MAMOGRAFÍA DIGITAL BILATERAL CRÁNEO-CAUDAL Y MEDIO LATERAL OBLÍCUAS
NO SE OBSERVAN ALTERACIONES CUTÁNEAS.-
LAS MAMAS ESTÁN COMPUESTAS POR TEJIDO ADIPOSO CASI EN SU TOTALIDAD (TIPO A).-
NO SE OBSERVAN CALCIFICACIONES SOSPECHOSAS.-
IMÁGENES NODULARES CON CARACTERES GANGLIONARES, DE ASPECTO HABITUAL, EN LA REGIÓN PECTOAXILAR IZQUIERDA.-
CONCLUSIÓN:
- MAMOGRAFÍA DENTRO DE LOS PARÁMETROS NORMALES PARA LA EDAD DE LA PACIENTE.
- BI-RADS 1 (Según la ACR).-
RECOMENDACIONES:
- SE SUGIERE CONTROL ANUAL.